EDAD: 63 años
INDICACIÓN: Control
ANTECEDENTES FAMILIARES: Madre
TERAPIA HORMONAL: No
FUM: hace 13 años
HIJOS: 5

MAMOGRAFÍA DIGITAL BILATERAL CRÁNEO-CAUDAL Y MEDIO LATERAL OBLÍCUAS
NO SE OBSERVAN ALTERACIONES CUTÁNEAS NI DEL PEZÓN.
LAS MAMAS ESTÁN COMPUESTAS POR SECTORES DISPERSOS DE DENSIDAD FIBROGLANDULAR (MAMAS TIPO B).
EN EL CSE, PLANO MEDIO DE LA MAMA DERECHA, SE VISUALIZA UN ÁREA DE ÁSIMETRÍA FOCAL, LA CUAL NO PRESENTA CAMBIOS EN RELACIÓN A MAMOGRAFÍAS ANTERIORES.
NO SE OBSERVAN CALCIFICACIONES SOSPECHOSAS.
SE EVIDENCIAN CALCIFICACIONES PUNTIFORMES AISLADAS EN AMBAS MAMAS.
IMÁGENES NODULARES CON CARACTERES GANGLIONARES EN AMBAS REGIONES PECTOAXILARES.
CONCLUSIÓN:
- ÁREA DE ASIMETRÍA FOCAL EN MAMA DERECHA, SIN CAMBIOS EN RELACIÓN A ESTUDIOS PREVIOS.
- CALCIFICACIONES CON CARACTERES BENIGNOS EN AMBAS MAMAS.
- BI-RADS 2 (Según la ACR).
RECOMENDACIONES:
- SE SUGIERE CORRELACIÓN CON ECOGRAFÍA MAMARIA Y CONTROL MAMOGRÁFICO ANUAL.